Edad: 65 años
Indicación: Control
Antecedentes familiares: No
Tratamiento hormonal: No
FUM: hace 15 años
Hijos: 2
MAMOGRAFÍA DIGITALIZADA BILATERAL CRÁNEO-CAUDAL Y MEDIO LATERAL OBLÍCUAS
No se observan alteraciones cutáneas. Impresiona pezón umbilicado bilateral.
Las mamas están compuestas por sectores dispersos de densidad fibroglandular (mamas tipo b).
En el CSE, plano medio de ambas mamas, se visualizan dos imágenes nodulares ovaladas, isodensas, circunscritas, la del lado derecho mide 6 mm y la del izquierdo 7 mm de diámetro mayor (¿ganglios linfáticos intramamarios?).
No se observan calcificaciones sospechosas.
Se evidencian calcificaciones vasculares incipientes en ambas mamas.
Imágenes nodulares con caracteres ganglionares en ambas regiones pectoaxilares.
CONCLUSIÓN:
- Imágenes nodulares de naturaleza a determinar en ambas mamas.
- Calcificaciones con caracteres benignos en ambas mamas.
- Bi-rads 0 (según la ACR). Requerirá de estudio complementario.
RECOMENDACIONES:
- Se sugiere ecografía mamaria para posterior recategorización.